Edad: 43 años
Motivo del estudio: Primer control mamográfico
Historia familiar: No
Terapia hormonal: No
FUM: hace 3 años
Número de hijos: 2
MAMOGRAFÍA DIGITALIZADA BILATERAL CRÁNEO-CAUDAL Y MEDIO LATERAL OBLÍCUAS
NO SE OBSERVAN ALTERACIONES CUTÁNEAS NI DEL PEZÓN.
LAS MAMAS SE PRESENTAN HETEROGÉNEAMENTE DENSAS QUE PODRÍA OCULTAR ALGUNOS NÓDULOS PEQUEÑOS (MAMAS TIPO C).
NO SE OBSERVAN CALCIFICACIONES SOSPECHOSAS.
SE VISUALIZAN CALCIFICACIONES REDONDEADAS AISLADAS EN AMBAS MAMAS.
IMAGEN NODULAR VISUALIZADO PARCIALMENTE, CON CARÁCTER GANGLIONAR, EN LA REGIÓN PECTOAXILAR DERECHA.
CONCLUSIÓN:
- MAMAS CON ÁREAS DENSAS.
- CALCIFICACIONES CON CARACTERES BENIGNOS EN AMBAS MAMAS.
- BI-RADS 2 (Según la ACR).
RECOMENDACIONES:
- SE SUGIERE CORRELACIÓN CON ECOGRAFÍA MAMARIA DEBIDO AL PATRÓN MAMOGRÁFICO.